Edad: 54 años
Motivo del estudio: Nódulos mamarios bilaterales por ecografía
Antecedentes familiares: No
Tratamiento hormonal: No
Última menstruación: hace 3 años
Número de hijos: 4

MAMOGRAFÍA DIGITALIZADA BILATERAL CRÁNEO-CAUDAL Y MEDIO LATERAL OBLÍCUAS
No se observan alteraciones cutáneas ni del pezón.
Las mamas se presentan heterogéneamente densas que podría ocultar algunos nódulos pequeños (ACR tipo c).
En el CSE, plano posterior de la mama derecha, se visualiza una imagen nodular ovalada, isodensa, circunscrita, de 8 mm de diámetro mayor, con caracteres de ganglio linfático intramamario.
No se observan calcificaciones sospechosas de malignidad.
Se evidencian calcificaciones puntiformes aisladas en ambas mamas.
Imágenes nodulares con caracteres ganglionares en ambas regiones pectoaxilares.
Sin cambios significativos con respecto a mamografías anteriores.
CONCLUSIÓN Y VALORACIÓN:
- Mamas con áreas densas.
- Imagen nodular con carácter de GLI en la mama derecha.
- Calcificaciones con caracteres benignos en ambas mamas.
Ecografía mamaria previa informa formaciones quísticas bilaterales.
- BI-RADS ® 2 (según la ACR).
RECOMENDACIONES:
- Se sugiere control anual.